Edad: 58 años
Motivo del estudio: Control
Antecedentes familiares: Madre
Tratamiento hormonal: No
Última menstruación: hace 9 años
Hijos: 4
MAMOGRAFÍA DIGITAL BILATERAL CRÁNEO-CAUDAL Y MEDIO LATERAL OBLÍCUAS
NO SE OBSERVAN ALTERACIONES CUTÁNEAS NI DEL MAMELÓN.
LAS MAMAS ESTÁN COMPUESTAS POR SECTORES DISPERSOS DE DENSIDAD FIBROGLANDULAR, OBSERVÁNDOSE MAYOR CONFLUENCIA ESTROMAL EN AMBAS REGIONES RETROAREOLARES (MAMAS TIPO B).
EN EL CSE, PLANO POSTERIOR DE LA MAMA DERECHA, SE VISUALIZA UNA IMAGEN NODULAR OVALADA, ISODENSA, CIRCUNSCRITA, DE 5 MM DE DIÁMETRO MAYOR, CON CARACTERES DE GANGLIO LINFÁTICO INTRAMAMARIO.
EN EL CSE, PLANO POSTERIOR DE LA MAMA IZQUIERDA, SE VISUALIZA UN ÁREA DE ASIMETRÍA FOCAL, LA CUAL PODRÍA CORRESPONDER A UNA SUPERPOSICIÓN ESTROMAL Y REQUERIRÁ DE EVALUACIÓN COMPLEMENTARIA.
NO SE OBSERVAN CALCIFICACIONES SOSPECHOSAS.
SE EVIDENCIAN CALCIFICACIONES PUNTIFORMES AISLADAS EN AMBAS MAMAS.
LAS REGIONES PECTOAXILARES ABARCADAS SE PRESENTAN LIBRES.
AMBAS REGIONES PECTOAXILARES LIGERAMENTE PROMINENTES, A EXPENSAS DE TEJIDO ADIPOSO.
SIN CAMBIOS SIGNIFICATIVOS CON RESPECTO A MAMOGRAFÍA ANTERIOR DEL 11-07-19.
CONCLUSIÓN:
- IMAGEN NODULAR CON CARÁCTER DE GLI EN MAMA DERECHA.
- ÁREA DE ASIMETRÍA FOCAL EN MAMA IZQUIERDA.
- CALCIFICACIONES CON CARACTERES BENIGNOS EN AMBAS MAMAS.
- BI-RADS 0 (Según la ACR). Requerirá de estudio complementario.
RECOMENDACIONES:
- SE SUGIERE ECOGRAFÍA MAMARIA PARA POSTERIOR RECATEGORIZACIÓN.